EDAD: 48 años
INDICACIÓN: Control
HISTORIA FAMILIAR: No
TERAPIA HORMONAL: No
FUM: hace 2 años
NÚMERO DE HIJOS: 3
MAMOGRAFÍA DIGITAL BILATERAL CRÁNEO-CAUDAL Y MEDIO LATERAL OBLÍCUAS
No se observan alteraciones cutáneas ni del pezón.
Las mamas se presentan heterogéneamente densas que podría ocultar algunos nódulos pequeños (mamas tipo c).
En ambas mamas impresionan algunas opacidades nodulares ovaladas, isodensas y de márgenes oscurecidos, que miden entre 4 y 8 mm de diámetro mayor, ya visualizadas en mamografía anterior.
No se observan calcificaciones sospechosas.
Se evidencian calcificaciones redondeadas y puntiformes aisladas en ambas mamas.
Imágenes nodulares con caracteres ganglionares en ambas regiones pectoaxilares.
CONCLUSIÓN:
- Mamas con áreas densas.
- Calcificaciones con caracteres benignos en ambas mamas.
- Opacidades nodulares en ambas mamas, las cuales, según ecografía mamaria previa, corresponderían a formaciones quísticas simples. Bi-rads 2 (según la ACR).
RECOMENDACIONES:
- Se sugiere control anual.